Edad: 58 años
Motivo: Control
Antecedentes familiares: No
Tratamiento hormonal: No
Última menstruación: hace 7 años
Hijos: 3
MAMOGRAFÍA DIGITAL BILATERAL CRÁNEO-CAUDAL Y MEDIO LATERAL OBLÍCUAS
NO SE OBSERVAN ALTERACIONES CUTÁNEAS NI DEL MAMELÓN.
LAS MAMAS ESTÁN COMPUESTAS POR SECTORES DISPERSOS DE DENSIDAD FIBROGLANDULAR, OBSERVÁNDOSE MAYOR CONFLUENCIA ESTROMAL EN AMBAS REGIONES PECTOAXILARES (TIPO B).
NO SE OBSERVAN CALCIFICACIONES SOSPECHOSAS.
SE VISUALIZAN CALCIFICACIONES VASCULARES INCIPIENTES Y PUNTIFORMES AISLADAS EN AMBAS MAMAS.
IMÁGENES NODULARES CON CARACTERES GANGLIONARES EN LA REGIÓN PECTOAXILAR IZQUIERDA.
CONCLUSIÓN:
- CALCIFICACIONES CON CARACTERES BENIGNOS EN AMBAS MAMAS.
- BI-RADS 2 (Según la ACR).
RECOMENDACIONES:
- SE SUGIERE CORRELACIÓN CON ECOGRAFÍA MAMARIA Y CONTROL ANUAL.